Edad: 41 años
Motivo: Primer control mamográfico
Antecedentes familiares: No
Tratamiento hormonal: No
FUM: el mes pasado
Hijos: 4

MAMOGRAFÍA DIGITALIZADA BILATERAL CRÁNEO-CAUDAL Y MEDIO LATERAL OBLÍCUAS
NO SE OBSERVAN ALTERACIONES CUTÁNEAS NI DEL PEZÓN.
LAS MAMAS SE PRESENTAN HETEROGÉNEAMENTE DENSAS QUE PODRÍA OCULTAR ALGUNOS NÓDULOS PEQUEÑOS (MAMAS TIPO C).
NO SE OBSERVAN CALCIFICACIONES SOSPECHOSAS.
SE VISUALIZAN CALCIFICACIONES VASCULARES INCIPIENTES Y REDONDEADAS AISLADAS EN AMBAS MAMAS.
IMAGEN NODULAR VISUALIZADO PARCIALMENTE, CON CARÁCTER GANGLIONAR, EN LA REGIÓN PECTOAXILAR DERECHA.
CONCLUSIÓN:
- MAMAS CON ÁREAS DENSAS.
- CALCIFICACIONES CON CARACTERES BENIGNOS EN AMBAS MAMAS.
- BI-RADS 2 (Según la ACR).
RECOMENDACIONES:
- SE SUGIERE CORRELACIÓN CON ECOGRAFÍA MAMARIA DEBIDO AL PATRÓN MAMOGRÁFICO.